Edad: 75 años
Motivo: Primer control mamográfico
Antecedentes familiares: No
Terapia hormonal: No
FUM: hace 20 años
Número de hijos: 10
MAMOGRAFÍA DIGITAL BILATERAL CRÁNEO-CAUDAL Y MEDIO LATERAL OBLÍCUAS
NO SE OBSERVAN ALTERACIONES CUTÁNEAS. IMPRESIONA AMBOS PEZONES INVERTIDOS.
LAS MAMAS ESTÁN COMPUESTAS POR TEJIDO ADIPOSO CASI EN SU TOTALIDAD (MAMAS TIPO A).
EN EL CSE, PLANO MEDIO DE LA MAMA DERECHA, SE VISUALIZA UNA IMAGEN NODULAR OVALADA, ISODENSA, CIRCUNSCRIPTA, DE 5 MM DE DIÁMETRO MAYOR, CON CARACTERES DE GANGLIO LINFÁTICO INTRAMAMARIO.
NO SE OBSERVAN CALCIFICACIONES SOSPECHOSAS.
SE EVIDENCIAN CALCIFICACIONES VASCULARESD Y LINEALES GRUESAS EN AMBAS MAMAS.
LAS REGIONES PECTOAXILARES ABARCADAS SE PRESENTAN LIBRES.
CONCLUSIÓN:
- IMAGEN NODULAR CON CARÁCTER DE GLI EN MAMA DERECHA.
- CALCIFICACIONES CON CARACTERES BENIGNOS EN AMBAS MAMAS.
- BI-RADS 2 (Según la ACR).
RECOMENDACIONES:
- SE SUGIERE CONTROL MAMOGRÁFICO ANUAL.